EDAD: 51 años
MOTIVO: Nódulo palpable en mama izquierda
ANTECEDENTES FAMILIARES: No
TERAPIA HORMONAL: No
ÚLTIMA MENSTRUACIÓN: hace 4 años
HIJOS: 5

MAMOGRAFÍA DIGITALIZADA BILATERAL CRÁNEO-CAUDAL Y MEDIO LATERAL OBLÍCUAS
No se observan alteraciones cutáneas ni del pezón.
Las mamas están compuestas por sectores dispersos de densidad fibroglandular (ACR tipo b).
En el CII, plano posterior de la mama izquierda, llama la atención una imagen nodular ovalada, hiperdensa, circunscrita, de 17 mm de diámetro mayor. Otra imagen de similares características, se observa en el CSE, plano posterior de la mama derecha, y mide 8 mm de diámetro mayor.
Se evidencian calcificaciones ductales y vasculares incipientes en ambas mamas y anulares y puntiformes aisladas en la mama izquierda.
No se visualizan calcificaciones sospechosas de malignidad.
Imágenes nodulares con caracteres ganglionares en ambas regiones pectoaxilares.
No se cuenta con estudios anteriores para informe comparativo.
CONCLUSIÓN Y VALORACIÓN:
- Imágenes nodulares de naturaleza a determinar en ambas mamas.
- Calcificaciones con caracteres benignos en ambas mamas.
- BI-RADS ® 0 (según la ACR). Requerirá de estudio complementario.
RECOMENDACIONES:
- Se sugiere ecografía mamaria para posterior recategorización.